Edad: 41 años
Motivo del estudio: Primer control mamográfico
Historia familiar: No
Terapia hormonal: ACI
FUM: este mes
Hijos: 2
MAMOGRAFÍA DIGITALIZADA BILATERAL CRÁNEO-CAUDAL Y MEDIO LATERAL OBLÍCUAS
No se observan alteraciones cutáneas ni del pezón.
Las mamas están compuestas por sectores dispersos de densidad fibroglandular (ACR tipo b).
En la incidencia CC, región externa, plano medio de la mama izquierda, impresiona un área de asimetría, de aspecto nodular, la cual requerirá de evaluación complementaria.
No se visualizan calcificaciones sospechosas de malignidad.
Se evidencian calcificaciones vasculares incipientes y anulares aisladas en ambas mamas.
Imágenes nodulares con caracteres ganglionares en ambas regiones pectoaxilares.
No se cuenta con estudios previos para informe comparativo.
CONCLUSIÓN Y VALORACIÓN:
- Asimetría nodular en mama izquierda.
- Calcificaciones con caracteres benignos en ambas mamas.
- BI-RADS ® 0 (según la ACR).
RECOMENDACIONES:
- Se sugiere ecografía mamaria para posterior recategorización.